EDAD: 50 años
INDICACIÓN: Control
ANTECEDENTES FAMILIARES: No
TERAPIA HORMONAL: No
ÚLTIMA MENSTRUACIÓN: hace 4 años
HIJOS: 5
MAMOGRAFÍA DIGITALIZADA BILATERAL CRÁNEO-CAUDAL Y MEDIO LATERAL OBLÍCUAS
No se observan alteraciones cutáneas ni del pezón.
Las mamas se presentan heterogéneamente densas que podría ocultar algunos nódulos pequeños (mamas tipo c).
Llama la atención asimetría global de la mama izquierda, ya visualizada en mamografía anterior y la cual podría corresponder a mayor confluencia de tejido glandular mamario.
No se observan calcificaciones sospechosas.
Se evidencian calcificaciones vasculares incipientes en ambas mamas.
En ambas regiones pectoaxilares impresiona estroma mamario escaso, compatible con mama supernumeraria Tipo IV (clasificación de Kajava).
Imágenes nodulares con caracteres ganglionares en ambas regiones pectoaxilares.
CONCLUSIÓN:
- Mamas con áreas densas.
- Asimetría global en mama izquierda, sin cambios significativos.
- Calcificaciones con caracteres benignos en ambas mamas.
- Imagen sugerente de mama axilar bilateral.
- BI-RADS ® 2 (según la ACR).
RECOMENDACIONES:
- Se sugiere correlación con ecografía mamaria y control mamográfico anual.